Edad: 62 años
Indicación: Cancer De colon
Antecedentes familiares: No
Terapia hormonal: No
Última menstruación: hace 9 años
Hijos: 3
MAMOGRAFÍA DIGITALIZADA BILATERAL CRÁNEO-CAUDAL Y MEDIO LATERAL OBLÍCUAS
No se observan alteraciones cutáneas ni del pezón.
Las mamas están compuestas por sectores dispersos de densidad fibroglandular (ACR tipo b).
En el CSE, plano anterior de la mama izquierda, llama la atención imagen nodular ovalada, hiperdensa y de margen microlobulado, de 34 mm de diámetro mayor. Adyacente a la misma, en el plano medio, se visualiza otra imagen nodular, más pequeña, ovalada, isodensa y circunscrita, de 6 mm de diámetro mayor, con caracteres de ganglio linfático intramamario.
No se observan calcificaciones sospechosas de malignidad.
Se evidencian calcificaciones vasculares incipientes y redondeadas aisladas en ambas mamas.
Imágenes nodulares con caracteres ganglionares en la región pectoaxilar derecha.
CONCLUSIÓN:
- Imagen nodular de naturaleza a determinar en la mama izquierda.
- Imagen nodular con carácter de GLI en la mama izquierda.
- Calcificaciones con caracteres benignos en ambas mamas.
- BI-RADS ® 0 (según la ACR).
RECOMENDACIONES:
- Se sugiere ecografía mamaria para posterior recategorización.